Edad: 51 años
Motivo: Primer control mamográfico
Antecedentes familiares: No
Terapia hormonal: No
Número de hijos: 0

MAMOGRAFÍA DIGITAL BILATERAL CRÁNEO-CAUDAL Y MEDIO LATERAL OBLÍCUAS
NO SE OBSERVAN ALTERACIONES CUTÁNEAS NI DEL MAMELÓN.
LAS MAMAS ESTÁN COMPUESTAS POR TEJIDO ADIPOSO CASI EN SU TOTALIDAD (TIPO A).
EN AMBAS MAMAS SE VISUALIZAN ALGUNAS IMÁGENES NODULARES, AL MENOS TRES DEL LADO DERECHO Y DOS DEL LADO IZQUIERDO, OVALADAS, ISODENSAS, CIRCUNSCRITAS, QUE MIDEN ENTRE 4 Y 10 MM DE DIÁMETRO MAYOR, LAS CUALES REQUERIRÁN DE EVALUACIÓN ECOGRÁFICA COMPLEMENTARIA.
NO SE OBSERVAN CALCIFICACIONES SOSPECHOSAS.
SE EVIDENCIAN CALCIFICACIONES AISLADAS CON CARACTERES DE BENIGNIDAD EN AMBAS MAMAS.
IMÁGENES NODULARES VISUALIZADOS PARCIALMENTE, CON CARACTERES GANGLIONARES, EN LA REGIÓN PECTOAXILAR DERECHA.
CONCLUSIÓN:
- IMÁGENES NODULARES DE NATURALEZA A DETERMINAR EN AMBAS MAMAS.
- CALCIFICACIONES CON CARACTERES BENIGNOS EN AMBAS MAMAS.
- BI-RADS 0 (Según la ACR). Requerirá de estudio complementario.
RECOMENDACIONES:
- SE SUGIERE ECOGRAFÍA MAMARIA PARA POSTERIOR RECATEGORIZACIÓN.